Edad: 39 años
Indicación: Mastalgia derecha - Control
Historia familiar: No
Terapia hormonal: No
Última menstruación: el mes pasado
Número de hijos: 4
MAMOGRAFÍA DIGITALIZADA BILATERAL CRÁNEO-CAUDAL Y MEDIO LATERAL OBLÍCUAS
No se observan alteraciones cutáneas ni del pezón.
Las mamas están compuestas por sectores dispersos de densidad fibroglandular, observándose sectores de mayor densidad en la mama derecha (mamas tipo b).
No se observan calcificaciones sospechosas.
Se visualizan calcificaciones puntiformes aisladas en ambas mamas.
Las regiones pectoaxilares abarcadas se presentan libres.
CONCLUSIÓN:
- Calcificaciones con caracteres benignos en ambas mamas.
Ecografía mamaria previa informa quiste simple en mama derecha.
- Bi-rads 2 (según la ACR).
RECOMENDACIONES:
- Se sugiere controles según criterio del médico tratante.